Edad: 70 años
Motivo: Control
Historia familiar: No
Tratamiento hormonal: No
Última menstruación: hace 20 años
Número de hijos: 8
MAMOGRAFÍA DIGITAL BILATERAL CRÁNEO-CAUDAL Y MEDIO LATERAL OBLÍCUAS
NO SE OBSERVAN ALTERACIONES CUTÁNEAS NI DEL MAMELÓN.
LAS MAMAS ESTÁN COMPUESTAS POR TEJIDO ADIPOSO CASI EN SU TOTALIDAD (MAMAS TIPO A).
NO SE OBSERVAN CALCIFICACIONES SOSPECHOSAS.
SE EVIDENCIAN CALCIFICACIONES VASCULARES EN AMBAS MAMAS.
IMÁGENES NODULARES CON CARACTERES GANGLIONARES EN AMBAS REGIONES PECTOAXILARES.
SIN CAMBIOS SIGNIFICATIVOS CON RESEPCTO A MAMOGRAFÍA ANTERIOR REALIZADA EL 12-10-18 EN ESTE MISMO SERVICIO.
CONCLUSIÓN:
- CALCIFICACIONES CON CARACTERES BENIGNOS EN AMBAS MAMAS.
- BI-RADS 2 (Según la ACR).
RECOMENDACIONES:
- SE SUGIERE CONTROL MAMOGRÁFICO ANUAL.